EDAD: 41 años
MOTIVO DEL ESTUDIO: Nódulos mamarios bilaterales
ANTECEDENTES FAMILIARES: No
TERAPIA HORMONAL: No
ÚLTIMA MENSTRUACIÓN: este mes
NÚMERO DE HIJOS: 2

MAMOGRAFÍA DIGITALIZADA BILATERAL CRÁNEO-CAUDAL Y MEDIO LATERAL OBLÍCUAS
No se observan alteraciones cutáneas ni del pezón.
Las mamas están compuestas por sectores dispersos de densidad fibroglandular (ACR tipo b).
En ambas mamas impresionan algunas opacidades nodulares ovaladas, isodensas y de márgenes oscurecidos, que miden entre 4 y 8 mm de diámetro mayor, ya delimitadas en mamografía anterior.
No se visualizan calcificaciones sospechosas de malignidad.
Imágenes nodulares con caracteres ganglionares en ambas regiones pectoaxilares, algunos parcialmente visualizados.
CONCLUSIÓN:
- Opacidades nodulares en ambas mamas, las cuales, según ecografía mamaria previa, corresponderían a formaciones quísticas simples.
- BI-RADS ® 2 (según la ACR).
RECOMENDACIONES:
- Se sugiere control anual.